Edad: 51 años
Motivo: Control
Historia familiar: No
Tratamiento hormonal: No
Última menstruación: hace más de 1 año
Número de hijos: 1
MAMOGRAFÍA DIGITAL BILATERAL CRÁNEO-CAUDAL Y MEDIO LATERAL OBLÍCUAS
NO SE OBSERVAN ALTERACIONES CUTÁNEAS NI DEL MAMELÓN.
LAS MAMAS SE PRESENTAN HETEROGÉNEAMENTE DENSAS QUE PODRÍAN OCULTAR ALGUNOS NÓDULOS PEQUEÑOS (MAMAS TIPO C).
NO SE OBSERVAN CALCIFICACIONES SOSPECHOSAS.
SE VISUALIZAN CALCIFICACIONES PUNTIFORMES AISLADAS EN AMBAS MAMAS.
IMAGEN NODULAR CON CARÁCTER GANGLIONAR, EN LA REGIÓN PECTOAXILAR DERECHA.
ES ESTUDIO ACTUAL SE EVIDENCIA UNA LIGERA DISMINUCIÓN DE LA DENSIDAD MAMARIA Y ALGUNAS CALCIFICACIONES AISLADAS EN COMPARACIÓN CON MAMOGRAFÍA ANTERIOR REALIZADA EL 24-10-18 EN ESTE MISMO SERVICIO.
CONCLUSIÓN:
- MAMAS CON ÁREAS DENSAS.
- CALCIFICACIONES CON CARACTERES BENIGNOS EN AMBAS MAMAS.
- BI-RADS 2 (Según la ACR).
RECOMENDACIONES:
- SE SUGIERE ECOGRAFÍA MAMARIA DEBIDO AL PATRÓN MAMOGRÁFICO.